Edad: 64 años
Indicación: Control
Antecedentes familiares: No
Tratamiento hormonal: No
Última menstruación: hace 14 años
Número de hijos: 5
MAMOGRAFÍA DIGITAL BILATERAL CRÁNEO-CAUDAL Y MEDIO LATERAL OBLÍCUAS
NO SE OBSERVAN ALTERACIONES CUTÁNEAS NI DEL MAMELÓN.
LAS MAMAS ESTÁN COMPUESTAS POR SECTORES DISPERSOS DE DENSIDAD FIBROGLANDULAR (MAMAS TIPO B).
EN AMBAS MAMAS IMPRESIONAN ALGUNAS IMÁGENES NODULARES OVALADAS, ISODENSAS Y DE MÁRGENES OSCURECIDOS, QUE MIDEN ENTRE 4 Y 6 MM DE DIÁMETRO MAYOR, UNA DE ELLAS, UBICADA EN LA UNIÓN DE CUADRANTES EXTERNOS, PLANO MEDIO DE LA MAMA IZQUIERDA, CON UNA CALCIFICACIÓN GROSERA ASOCIADA, COMPATIBLE CON FIBROADENOMA INVOLUTIVO CALCIFICADO.
NO SE OBSERVAN CALCIFICACIONES SOSPECHOSAS.
SE EVIDENCIAN CALCIFICACIONES VASCULARES INCIPIENTES Y PUNTIFORMES AISLADAS EN AMBAS MAMAS.
IMÁGENES NODULARES CON CARACTERES GANGLIONARES EN AMBAS REGIONES PECTOAXILARES.
EN ESTUDIO ACTUAL SE EVIDENCIA UNA LIGERA DISMINUCIÓN DE LA DENSIDAD MAMARIA Y ALGUNAS IMÁGENES NODULARES EN AMBAS MAMAS, NO DELIMITADAS EN MAMOGRAFÍA ANTERIOR REALIZADA EN FECHA 26-03-19 EN ESTE MISMO SERVICIO.
CONCLUSIÓN:
- IMÁGENES NODULARES DE NATURALEZA A DETERMINAR EN AMBAS MAMAS.
- CALCIFICACIONES CON CARACTERES BENIGNOS EN AMBAS MAMAS.
- BI-RADS 0 (Según la ACR). Requerirá de estudio complementario.
RECOMENDACIONES:
- SE SUGIERE CORRELACIÓN CON ECOGRAFÍA MAMARIA PARA POSTERIOR RECATEGORIZACIÓN.